Edad: 62 años
Indicación: Control
Antecedentes familiares: No
Tratamiento hormonal: No
FUM: hace 18 años
Número de hijos: 3

MAMOGRAFÍA DIGITAL BILATERAL CRÁNEO-CAUDAL Y MEDIO LATERAL OBLÍCUAS
No se observan alteraciones cutáneas ni del pezón.
Las mamas están compuestas por sectores dispersos de densidad fibroglandular (ACR tipo b).
En el CSE, plano medio de la mama derecha, se visualiza un área de asimetría focal, ya descrita en mamografías previas, y la cual, podría corresponder a superposición estromal, ya que, en incidencia con compresión focalizada practicada con anterioridad, se observó su dispersión.
En la incidencia CC, región interna plano profundo de la mama derecha, se visualiza parcialmente una imagen nodular ovalada, hiperdensa, la cual, según la ectoscopía, correspondería a nevus cutáneo.
Se evidencian calcificaciones vasculares incipientes y puntiformes aisladas en ambas mamas.
No se observan calcificaciones sospechosas de malignidad.
Imágenes nodulares con caracteres ganglionares en ambas regiones pectoaxilares.
CONCLUSIÓN Y VALORACIÓN:
- Área de asimetría focal en mama derecha, conocida y sin cambios.
- Calcificaciones con caracteres benignos en ambas mamas.
- BI-RADS ® 2 (según la ACR).
RECOMENDACIONES:
- Se sugiere control anual.